Edad: 43 años
Motivo del estudio: Cirugía de mama izquierda por Cancer
Historia familiar: No
Tratamiento hormonal: No
FUM: hace 1 año
Hijos: 3
MAMOGRAFÍA DIGITAL BILATERAL CRÁNEO-CAUDAL Y MEDIO LATERAL OBLÍCUAS
LAS MAMAS SE PRESENTAN HETEROGÉNEAMENTE DENSAS QUE PODRÍA OCULTAR ALGUNOS NÓDULOS PEQUEÑOS (MAMAS TIPO C).
EN LA REGIÓN RETROAREOLAR DE LA MAMA IZQUIERDA, SE VISUALIZA LIGERA DISTORSIÓN DE LA ARQUITECTURA PARENQUIMATOSA, ASOCIADA A ENGROSAMIENTO CUTÁNEO PERIAREOLAR, A CORRELACIONAR CON ANTECEDENTE QUIRÚRGICO.
SE OBSERVAN CALCIFICACIONES PUNTIFORMES AISLADAS EN AMBAS MAMAS.
EN LA REGIÓN PECTOAXILAR IZQUIERDA IMPRESIONA ESTROMA MAMARIO ESCASO, COMPATIBLE CON MAMA SUPERNUMERARIA TIPO IV (CLASIFICACIÓN DE KAJAVA).
IMÁGENES NODULARES CON CARACTERES GANGLIONARES EN AMBAS REGIONES PECTOAXILARES.
EN ESTUDIO ACTUAL YA NO VISUALIZAMOS IMAGEN NODULAR DENSA NI MICROCALCIFICACIONES AGRUPADAS EN MAMA DERECHA, DESCRITA EN MAMOGRAFÍA ANTERIOR DE FECHA 12-05-21 (POS OPERATORIO DE CIRUGÍA CONSERVADORA DE MAMA IZQUIERDA Y POS QUIMIOTERAPIA).
CONCLUSIÓN:
-   MAMAS CON ÁREAS DENSAS.
- ÁREA DE DISTORSIÓN PARENQUIMATOSA EN MAMA IZQUIERDA, EN PROBABLE RELACIÓN A CAMBIOS POSQUIRÚRGICOS.
-  CALCIFICACIONES EN AMBAS MAMAS.
-  IMAGEN SUGERENTE DE MAMA AXILAR IZQUIERDA.
-  BI-RADS 2 (Según la ACR).
RECOMENDACIONES:
- SE SUGIERE CORRELACIÓN CON ECOGRAFÍA MAMARIA Y CONTROLES SEGÚN CRITERIO DEL MÉDICO TRATANTE.